EDAD: 51 años
MOTIVO: Control
ANTECEDENTES FAMILIARES: No
TRATAMIENTO HORMONAL: T4
ÚLTIMA MENSTRUACIÓN: el mes pasado
NÚMERO DE HIJOS: 3
MAMOGRAFÍA DIGITALIZADA BILATERAL CRÁNEO-CAUDAL Y MEDIO LATERAL OBLÍCUAS
No se observan alteraciones cutáneas ni del pezón.
Las mamas se presentan heterogéneamente densas que podrían ocultar algunos nódulos pequeños (ACR tipo c).
No se observan calcificaciones sospechosas.
Se visualizan calcificaciones puntiformes aisladas en ambas mamas.
Imágenes nodulares con caracteres ganglionares en ambas regiones pectoaxilares.
Ambas regiones pectoaxilares ligeramente prominentes, a expensas de tejido adiposo.
Sin cambios significativos con respecto a mamografías anteriores.
CONCLUSIÓN:
- Mamas con áreas densas.
- Calcificaciones con caracteres benignos en ambas mamas.
- BI-RADS ® 2 (según la ACR).
RECOMENDACIONES:
- Se sugiere correlación con ecografía mamaria debido al patrón mamográfico.